Edad: 53 años
Indicación: Control
Antecedentes familiares: No
Tratamiento hormonal: T4
Última menstruación: hace 21 años
Número de hijos: 4

MAMOGRAFÍA DIGITALIZADA BILATERAL CRÁNEO-CAUDAL Y MEDIO LATERAL OBLÍCUAS
No se observan alteraciones cutáneas. Impresiona pezón umbilicado bilateral.
Las mamas están compuestas por sectores dispersos de densidad fibroglandular (ACR tipo b).
No se logra apreciar nódulos, asimetrías ni distorsión de la arquitectura parenquimatosa.
No se visualizan calcificaciones sospechosas de malignidad.
Se evidencian calcificaciones puntiformes aisladas en ambas mamas.
Imágenes nodulares con caracteres ganglionares en ambas regiones pectoaxilares.
Sin cambios significativos con respecto a mamografía anterior.
CONCLUSIÓN Y VALORACIÓN:
- Calcificaciones con caracteres benignos en ambas mamas.
- BI-RADS ® 2 (según la ACR).
RECOMENDACIONES:
- Se sugiere control mamográfico anual.